Edad: 45 años
Motivo del estudio: Control
Antecedentes familiares: No
Tratamiento hormonal: No
FUM: hace 2 años
Número de hijos: 2
MAMOGRAFÍA DIGITAL BILATERAL CRÁNEO-CAUDAL Y MEDIO LATERAL OBLÍCUAS
NO SE OBSERVAN ALTERACIONES CUTÁNEAS NI DEL MAMELÓN.
LAS MAMAS SE PRESENTAN HETEROGÉNEAMENTE DENSAS QUE PODRÍA OCULTAR ALGUNOS NÓDULOS PEQUEÑOS (MAMAS TIPO C).
EN AMBAS MAMAS IMPRESIONAN ALGUNAS IMÁGENES NODULARES OVALADAS, ISODENSAS Y DE MÁRGENES OSCURECIDOS, LA DE MEJOR DELIMITACIÓN SE VISUALIZA EN EL CII, PLANO ANTERIOR DE LA MAMA IZQUIERDA, DE 8 MM DE DIÁMETRO MAYOR, LAS CUALES REQUERIRÁN DE EVALUACIÓN ECOGRÁFICA COMPLEMENTARIA.
NO SE OBSERVAN CALCIFICACIONES SOSPECHOSAS.
SE EVIDENCIAN CALCIFICACIONES AISLADAS CON CARACTERES DE BENIGNIDAD EN AMBAS MAMAS.
IMÁGENES NODULARES CON CARACTERES GANGLIONARES EN AMBAS REGIONES PECTOAXILARES.
CONCLUSIÓN:
- MAMAS CON ÁREAS DENSAS.
- IMÁGENES NODULARES DE NATURALEZA A DETERMINAR EN AMBAS MAMAS.
- CALCIFICACIONES CON CARACTERES BENIGNOS EN AMBAS MAMAS.
- BI-RADS 0 (Según la ACR). Requerirá de estudio complementario.
RECOMENDACIONES:
- SE SUGIERE ECOGRAFÍA MAMARIA PARA POSTERIOR RECATEGORIZACIÓN.